Edad: 57 años
Indicación: Nódulo palpable en mama derecha
Historia familiar: No
Tratamiento hormonal: No
Última menstruación: hace 2 años
Hijos: 0

MAMOGRAFÍA DIGITALIZADA BILATERAL CRÁNEO-CAUDAL Y MEDIO LATERAL OBLÍCUAS
Las mamas se presentan heterogéneamente densas que podría ocultar algunos nódulos pequeños (ACR tipo c).
En el CSE, plano posterior de la mama derecha y mejor delimitada en la incidencia MLO, llama la atención una imagen nodular ovalada, isodensa y de margen indistinto, de aproximadamente 14 mm de diámetro mayor.
En ambas mamas impresionan algunas áreas de distorsión de la arquitectura parenquimatosa y una imagen de densidad metálica (¿clips quirúrgico?) en la mama derecha, a correlacionar con antecedente de la paciente.
Se evidencian calcificaciones vasculares incipientes y puntiformes aisladas en ambas mamas.
No se visualizan calcificaciones sospechosas de malignidad.
Imágenes nodulares con caracteres ganglionares, en la región pectoaxilar derecha.
No se cuenta con estudios previos para informe comparativo.
CONCLUSIÓN Y VALORACIÓN:
- Mamas con áreas densas.
- Imagen nodular, de naturaleza a determinar, en mama derecha.
- Áreas de distorsión parenquimatosa en ambas mamas, en probable relación a cambios posquirúrgicos.
- Calcificaciones con caracteres benignos en ambas mamas.
- BI-RADS ® 0 (según la ACR). Requerirá de estudio complementario.
RECOMENDACIONES:
- Se sugiere correlación con ecografía mamaria para posterior recategorización y decidir conducta.